EDAD: 39 años
MOTIVO: Primer control mamográfico
ANTECEDENTES FAMILIARES: No
TERAPIA HORMONAL: No
ÚLTIMA MENSTRUACIÓN: este mes
NÚMERO DE HIJOS: 1

MAMOGRAFÍA DIGITALIZADA BILATERAL CRÁNEO-CAUDAL Y MEDIO LATERAL OBLÍCUAS
NO SE OBSERVAN ALTERACIONES CUTÁNEAS NI DEL PEZÓN.
LAS MAMAS SE PRESENTAN HETEROGÉNEAMENTE DENSAS QUE PODRÍA OCULTAR ALGUNOS NÓDULOS PEQUEÑOS (MAMAS TIPO C).
EN EL CSE, PLANO MEDIO DE LA MAMA IZQUIERDA, IMPRESIONA UN ÁREA DE ASIMETRÍA FOCAL, LA CUAL REQUERIRÁ DE EVALUACIÓN COMPLEMENTARIA.
SE OBSERVAN CALCIFICACIONES REDONDEADAS EN AMBAS MAMAS.
IMÁGENES NODULARES CON CARACTERES GANGLIONARES EN AMBAS REGIONES PECTOAXILARES.
REGIÓN PECTOAXILAR IZQUIERDA PROMINENTE, A EXPENSAS DE TEJIDO ADIPOSO.
CONCLUSIÓN:
- MAMAS CON ÁREAS DENSAS.
- ÁREA DE ASIMETRÍA FOCAL EN LA MAMA IZQUIERDA.
- CALCIFICACIONES EN AMBAS MAMAS.
- BI-RADS 0 (Según la ACR). Requerirá de estudio complementario.
RECOMENDACIONES:
- SE SUGIERE ECOGRAFÍA MAMARIA PARA POSTERIOR RECATEGORIZACIÓN.